EDAD: 66 años
MOTIVO DEL ESTUDIO: Control
ANTECEDENTES FAMILIARES: No
TRATAMIENTO HORMONAL: No
FUM: hace 14 años
HIJOS: 13

MAMOGRAFÍA DIGITALIZADA BILATERAL CRÁNEO-CAUDAL Y MEDIO LATERAL OBLÍCUAS
No se observan alteraciones cutáneas ni del pezón.
Las mamas están compuestas por tejido adiposo casi en su totalidad (ACR tipo a).
Se evidencian calcificaciones vasculares y redondeadas aisladas en ambas mamas.
No se visualizan calcificaciones sospechosas de malignidad.
Imágenes nodulares con caracteres ganglionares en ambas regiones pectoaxilares.
No se cuenta con estudios previos para informe comparativo.
CONCLUSIÓN:
- Calcificaciones con caracteres benignos en ambas mamas.
- BI-RADS ® 2 (según la ACR).
RECOMENDACIONES:
- Se sugiere control mamográfico anual.